Edad: 59 años
Indicación: Control
Historia familiar: No
Tratamiento hormonal: No
Última menstruación: hace 9 años
Número de hijos: 5

MAMOGRAFÍA DIGITALIZADA BILATERAL CRÁNEO-CAUDAL Y MEDIO LATERAL OBLÍCUAS
No se observan alteraciones cutáneas ni del pezón.
Las mamas están compuestas por sectores dispersos de densidad fibroglandular (ACR tipo b).
No se visualizan calcificaciones sospechosas de malignidad.
Se evidencia una calcificación anular en la mama derecha.
Imágenes nodulares con caracteres ganglionares en ambas regiones pectoaxilares.
No se cuenta con mamografía anterior para informe comparativo.
Ecografía mamaria realizada el día de hoy, informa mamas ecográficamente normales.
CONCLUSIÓN Y VALORACIÓN:
- Calcificación con carácter benigno en la mama derecha.
- BI-RADS ® 2 (según la ACR).
RECOMENDACIONES:
- Se sugiere control anual.